EDAD: 44 años
INDICACIÓN: Control
ANTECEDENTES FAMILIARES: No
TRATAMIENTO HORMONAL: No
ÚLTIMA MENSTRUACIÓN: este mes
NÚMERO DE HIJOS: 3

MAMOGRAFÍA DIGITALIZADA BILATERAL CRÁNEO-CAUDAL Y MEDIO LATERAL OBLÍCUAS
NO SE OBSERVAN ALTERACIONES CUTÁNEAS NI DEL PEZÓN.
LAS MAMAS SE PRESENTAN HETEROGÉNEAMENTE DENSAS QUE PODRÍA OCULTAR ALGUNOS NÓDULOS PEQUEÑOS (MAMAS TIPO C).
EN AMBAS MAMAS IMPRESIONAN ALGUNAS OPACIDADES NODULARES OVALADAS, ISODENSAS Y DE MÁRGENES OSCURECIDOS, QUE MIDEN ENTRE 4 Y 10 MM DE DIÁMETRO MAYOR.
NO SE OBSERVAN CALCIFICACIONES SOSPECHOSAS.
IMÁGENES NODULARES CON CARACTERES GANGLIONARES EN AMBAS REGIONES PECTOAXILARES, ALGUNOS PARCIALMENTE VISUALIZADOS.
SIN CAMBIOS SIGNIFICATIVOS CON RESPECTO A MAMOGRAFÍA ANTERIOR.
CONCLUSIÓN:
- MAMAS CON ÁREAS DENSAS.
- OPACIDADES NODULARES DE NATURALEZA A DETERMINAR EN AMBAS MAMAS.
- BI-RADS 0 (Según la ACR). Requerirá de estudio complementario.
RECOMENDACIONES:
- SE SUGIERE ECOGRAFÍA MAMARIA PARA POSTERIOR RECATEGORIZACIÓN.